Edad: 64 años
Motivo: Control
Antecedentes familiares: No
Terapia hormonal: No
Última menstruación: hace 16 años
Hijos: 2
MAMOGRAFÍA DIGITALIZADA BILATERAL CRÁNEO-CAUDAL Y MEDIO LATERAL OBLÍCUAS
No se observan alteraciones cutáneas ni del pezón.
Las mamas están compuestas por tejido adiposo casi en su totalidad (ACR tipo a).
Se evidencian calcificaciones puntiformes aisladas en ambas mamas y una grosera en la mama izquierda.
No se observan calcificaciones sospechosas.
Imágenes nodulares con caracteres ganglionares, en ambas regiones pectoaxilares.
Sin cambios significativos con respecto a mamografía anterior.
CONCLUSIÓN:
- Calcificaciones con caracteres benignos en ambas mamas.
- Bi-rads 2 (según la ACR).
RECOMENDACIONES:
- Se sugiere control mamográfico anual.